Edad: 62 años
Motivo del estudio: Control
Historia familiar: No
Terapia hormonal: No
FUM: hace 14 años
Número de hijos: 3

MAMOGRAFÍA DIGITAL BILATERAL CRÁNEO-CAUDAL Y MEDIO LATERAL OBLÍCUAS
NO SE OBSERVAN ALTERACIONES CUTÁNEAS NI DEL MAMELÓN.
LAS MAMAS ESTÁN COMPUESTAS POR SECTORES DISPERSOS DE DENSIDAD FIBROGLANDULAR (MAMAS TIPO B).
EN LA REGIÓN RETROAREOLAR, PLANO ANTERIOR DE LA MAMA DERECHA, SE VISUALIZA UNA IMAGEN NODULAR OVALADA, ISODENSA, CIRCUNSCRITA, DE 5 MM DE DIÁMETRO MAYOR, LA CUAL REQUERIRÁ DE EVALUACIÓN ECOGRÁFICA COMPLEMENTARIA.
NO SE OBSERVAN CALCIFICACIONES SOSPECHOSAS.
SE EVIDENCIAN CALCIFICACIONES PUNTIFORMES AISLADAS EN AMBAS MAMAS.
IMÁGENES NODULARES VISUALIZADA PARCIALMENTE, CON CARACTERES GANGLIONARES, EN AMBAS REGIONES PECTOAXILARES.
SIN CAMBIOS SIGNIFICATIVOS CON RESPECTO A MAMOGRAFÍAS ANTERIORES REALIZADAS EN EL 2017, 2018 Y 2020.
CONCLUSIÓN:
- IMAGEN NODULAR DE NATURALEZA A DETERMINAR EN MAMA DERECHA.
- CALCIFICACIONES CON CARACTERES BENIGNOS EN AMBAS MAMAS.
- BI-RADS 0 (Según la ACR).
RECOMENDACIONES:
- SE SUGIERE CORRELACIÓN CON ECOGRAFÍA MAMARIA PARA POSTERIOR RECATEGORIZACIÓN.